EDAD: 47 años
INDICACIÓN: Quistes mamarios bilaterales por ecografía
ANTECEDENTES FAMILIARES: Prima(s)
TERAPIA HORMONAL: No
FUM: hace 1 año
MAMOGRAFÍA DIGITALIZADA BILATERAL CRÁNEO-CAUDAL Y MEDIO LATERAL OBLÍCUAS
No se observan alteraciones cutáneas ni del pezón.
Las mamas se presentan heterogéneamente densas que podría ocultar algunos nódulos pequeños (ACR tipo c).
No se visualizan calcificaciones sospechosas de malignidad.
Imágenes nodulares con caracteres ganglionares en ambas regiones pectoaxilares.
No se cuenta con mamografía previa para informe comparativo.
CONCLUSIÓN Y VALORACIÓN:
- Mamas con áreas densas.
Última ecografía mamaria con la que contamos informa formaciones quísticas simples en ambas mamas.
- En confrontación mamográfica y ecográfica, corresponde a BI-RADS ® 2 (según la ACR).
RECOMENDACIONES:
- Se sugiere control mamográfico y ecográfico anual.